Edad: 82 años
Indicación: Control
Antecedentes familiares: Prima(s)
Tratamiento hormonal: No
FUM: hace 35 años
Número de hijos: 5

MAMOGRAFÍA DIGITALIZADA BILATERAL CRÁNEO-CAUDAL Y MEDIO LATERAL OBLÍCUAS
No se observan alteraciones cutáneas. Impresiona pezón umbilicado bilateral.
Las mamas están compuestas por sectores dispersos de densidad fibroglandular (ACR tipo b).
En el CSE, plano medio de la mama derecha, se visualiza una pequeña imagen nodular, ovalada, isodensa, circunscrita, de 4 mm de diámetro mayor, con caracteres de ganglio linfático intramamario.
Se evidencian calcificaciones vasculares en ambas mamas.
No se observan calcificaciones sospechosas de malignidad.
Las regiones pectoaxilares abarcadas se presentan libres.
No se cuenta con estudios previos para informe comparativo.
CONCLUSIÓN Y VALORACIÓN:
- Imagen nodular con carácter de GLI en la mama derecha.
- Calcificaciones con caracteres benignos en ambas mamas.
- BI-RADS ® 2 (según la ACR).
RECOMENDACIONES:
- Se sugiere controles según criterio del médico tratante.